EDAD: 44 años
INDICACIÓN: Control
HISTORIA FAMILIAR: No
TRATAMIENTO HORMONAL: No
FUM: hace 10 meses
HIJOS: 4
MAMOGRAFÍA DIGITALIZADA BILATERAL CRÁNEO-CAUDAL Y MEDIO LATERAL OBLÍCUAS
No se observan alteraciones cutáneas ni del pezón.
Las mamas se presentan heterogéneamente densas que podría ocultar algunos nódulos pequeños (ACR tipo c).
Se evidencian calcificaciones vasculares incipientes en ambas mamas y una calcificación anular en la mama derecha.
No se visualizan calcificaciones sospechosas de malignidad.
Imágenes nodulares con caracteres ganglionares, en ambas regiones pectoaxilares.
Sin cambios significativos con respecto a mamografías anteriores.
IMPRESIÓN DIAGNÓSTICA Y VALORACIÓN:
- Mamas con áreas densas.
- Calcificaciones con caracteres benignos en ambas mamas.
- BI-RADS ® 2 (según la ACR).
RECOMENDACIONES:
- Se sugiere correlación con ecografía mamaria debido al patrón mamográfico y control mamográfico anual.